EDAD: 73 años
MOTIVO DEL ESTUDIO: Control
ANTECEDENTES FAMILIARES: No
TERAPIA HORMONAL: T4
HIJOS: 4
MAMOGRAFÍA DIGITALIZADA BILATERAL CRÁNEO-CAUDAL Y MEDIO LATERAL OBLÍCUAS
No se observan alteraciones cutáneas ni del pezón.
Las mamas están compuestas por sectores dispersos de densidad fibroglandular (ACR tipo b).
No se logra apreciar nódulos, asimetrías ni distorsión de la arquitectura parenquimatosa.
Se evidencian calcificaciones vasculares en ambas mamas.
No se visualizan calcificaciones sospechosas de malignidad.
Las regiones pectoaxilares abarcadas se presentan libres.
No se cuenta con estudios anteriores para informe comparativo.
CONCLUSIÓN Y VALORACIÓN:
- Calcificaciones con caracteres benignos en ambas mamas.
- BI-RADS ® 2 (según la ACR).
RECOMENDACIONES:
- Se sugiere control mamográfico anual.